Edad: 44 años
Motivo: Primer control mamográfico
Antecedentes familiares: No
Tratamiento hormonal: ACI
FUM: este mes
Hijos: 2

MAMOGRAFÍA DIGITALIZADA BILATERAL CRÁNEO-CAUDAL Y MEDIO LATERAL OBLÍCUAS
NO SE OBSERVAN ALTERACIONES CUTÁNEAS NI DEL PEZÓN.
LAS MAMAS ESTÁN COMPUESTAS POR SECTORES DISPERSOS DE DENSIDAD FIBROGLANDULAR (MAMAS TIPO B).
NO SE OBSERVAN CALCIFICACIONES SOSPECHOSAS.
SE VISUALIZA UNA CALCIFICACIÓN ANULAR EN LA MAMA DERECHA.
IMÁGENES NODULARES CON CARACTERES GANGLIONARES EN AMBAS REGIONES PECTOAXILARES.
CONCLUSIÓN:
- CALCIFICACIÓN CON CARÁCTER BENIGNO EN LA MAMA DERECHA.
- BI-RADS 2 (Según la ACR).
RECOMENDACIONES:
- SE SUGIERE CORRELACIÓN CON ECOGRAFÍA MAMARIA Y CONTROL MAMOGRÁFICO ANUAL.